Edad: 45 años
Motivo del estudio: Control
Antecedentes familiares: No
Tratamiento hormonal: No
FUM: el mes pasado
Número de hijos: 0
MAMOGRAFÍA DIGITALIZADA BILATERAL CRÁNEO-CAUDAL Y MEDIO LATERAL OBLÍCUAS
No se observan alteraciones cutáneas ni del pezón.
Las mamas se presentan heterogéneamente densas que podrían ocultar algunos nódulos pequeños, observándose mayor confluencia estromal en ambas regiones retroareolares (mamas tipo c).
En ambas mamas impresionan algunas opacidades nodulares ovaladas, isodensas y de márgenes oscurecidos, que miden entre 4 y 6 mm de diámetro mayor, ya visualizadas en mamografía anterior.
No se observan calcificaciones sospechosas.
Se evidencian calcificaciones vasculares incipientes y calcificaciones cutáneas en ambas mamas.
Las regiones pectoaxilares abarcadas se presentan libres.
CONCLUSIÓN:
- Mamas con áreas densas.
- Opacidades nodulares de naturaleza a determinar en ambas mamas.
- Calcificaciones con caracteres benignos en ambas mamas.
- Bi-rads 0 (según la ACR). Requerirá de estudio complementario.
RECOMENDACIONES:
- Se sugiere ecografía mamaria para posterior recategorización.